EDAD: 59 años
MOTIVO: Control
ANTECEDENTES FAMILIARES: Tía(s)
TERAPIA HORMONAL: No
ÚLTIMA MENSTRUACIÓN: hace 17 años
HIJOS: 3
MAMOGRAFÍA DIGITALIZADA BILATERAL CRÁNEO-CAUDAL Y MEDIO LATERAL OBLÍCUAS
No se observan alteraciones cutáneas ni del pezón.
Las mamas están compuestas por sectores dispersos de densidad fibroglandular (ACR tipo b).
No se logra apreciar nódulos, asimetrías ni áreas de distorsión parenquimatosa.
Se evidencian calcificaciones puntiformes aisladas en ambas mamas.
No se visualizan calcificaciones sospechosas de malignidad.
Imagen nodular con carácter ganglionar en la región pectoaxilar derecha.
Sin cambios significativos con respecto a mamografía anterior.
CONCLUSIÓN:
- Calcificaciones con caracteres benignos en ambas mamas.
- BI-RADS ® 2 (según la ACR).
RECOMENDACIONES:
- Se sugiere control mamográfico anual.